Edad: 45 años
Motivo del estudio: Control
Historia familiar: No
Tratamiento hormonal: No
FUM: este mes
Hijos: 2

MAMOGRAFÍA DIGITALIZADA BILATERAL CRÁNEO-CAUDAL Y MEDIO LATERAL OBLÍCUAS
No se observan alteraciones cutáneas ni del pezón.
Las mamas están compuestas por sectores dispersos de densidad fibroglandular (ACR tipo b).
En la incidencia CC, región retroareolar de la mama izquierda, impresiona un área de asimetría, de aspecto nodular, la cual requerirá de evaluación complementaria.
No se visualizan calcificaciones sospechosas de malignidad.
Imágenes nodulares con caracteres ganglionares en ambas regiones pectoaxilares, algunos parcialmente visualizados.
No se cuenta con estudios previos para informe comparativo.
CONCLUSIÓN Y VALORACIÓN:
- Asimetría nodular retroareolar izquierda.
- BI-RADS ® 0 (según la ACR).
RECOMENDACIONES:
- Se sugiere ecografía mamaria para posterior recategorización.